Edad: 45 años
Indicación: Control
Historia familiar: No
Terapia hormonal: No
FUM: el mes pasado
Número de hijos: 2
MAMOGRAFÍA DIGITALIZADA BILATERAL CRÁNEO-CAUDAL Y MEDIO LATERAL OBLÍCUAS
No se observan alteraciones cutáneas ni del pezón.
Las mamas están compuestas por sectores dispersos de densidad fibroglandular (ACR tipo b).
En la unión de cuadrantes superiores, plano medio de la mama izquierda, se visualiza una opacidad nodular ovalada, isodensa y de margen oscurecido, de 6 mm de diámetro mayor.
No se visualizan calcificaciones sospechosas.
Imágenes nodulares con caracteres ganglionares en la región pectoaxilar izquierda.
CONCLUSIÓN:
- Opacidad nodular de naturaleza a determinar en la mama izquierda.
- BI-RADS ® 0 (según la ACR).
RECOMENDACIONES:
- Se sugiere ecografía mamaria para posterior recategorización.